EDAD: 53 años
MOTIVO: Control
ANTECEDENTES FAMILIARES: No
TRATAMIENTO HORMONAL: No
FUM: hace 3 años
HIJOS: 2

MAMOGRAFÍA DIGITALIZADA BILATERAL CRÁNEO-CAUDAL Y MEDIO LATERAL OBLÍCUAS
No se observan alteraciones cutáneas ni del pezón.
Las mamas se presentan heterogéneamente densas que podría ocultar algunos nódulos pequeños (ACR tipo c).
En ambas mamas impresionan algunas áreas de asimetrías, de aspecto nodular, no descritas en mamografía anterior.
Se evidencian calcificaciones vasculares incipientes y puntiformes difusas en ambas mamas.
No se visualizan calcificaciones sospechosas de malignidad.
Imágenes nodulares con caracteres ganglionares en ambas regiones pectoaxilares.
Última ecografía mamaria con la que contamos informa mamas normales.
CONCLUSIÓN Y VALORACIÓN:
- Mamas con áreas densas.
- Asimetrías nodulares bilaterales.
- Calcificaciones con caracteres benignos en ambas mamas.
- BI-RADS ® 0 (según la ACR). Requerirá de estudio complementario.
RECOMENDACIONES:
- Se sugiere correlación con ecografía mamaria actualizada para posterior recategorización.